EDAD: 43 años
MOTIVO: Control
ANTECEDENTES FAMILIARES: No
TRATAMIENTO HORMONAL: No
FUM: este mes
HIJOS: 3
MAMOGRAFÍA DIGITALIZADA BILATERAL CRÁNEO-CAUDAL Y MEDIO LATERAL OBLÍCUAS
No se observan alteraciones cutáneas ni del pezón.
Las mamas se presentan heterogéneamente densas que podría ocultar algunos nódulos pequeños (ACR tipo c).
Se evidencian calcificaciones vasculares y puntiformes difusas en ambas mamas.
No se visualizan calcificaciones sospechosas de malignidad.
Las regiones pectoaxilares abarcadas se presentan libres.
No se cuenta con estudios previos para informe comparativo.
CONCLUSIÓN Y VALORACIÓN:
- Mamas con áreas densas.
- Calcificaciones con caracteres benignos en ambas mamas.
- BI-RADS ® 2 (según la ACR).
RECOMENDACIONES:
- Se sugiere correlación con ecografía mamaria debido al patrón mamográfico y control mamográfico anual.